EDAD: 43 años
INDICACIÓN: Control
ANTECEDENTES FAMILIARES: No
TERAPIA HORMONAL: No
ÚLTIMA MENSTRUACIÓN: este mes
NÚMERO DE HIJOS: 1
MAMOGRAFÍA DIGITALIZADA BILATERAL CRÁNEO-CAUDAL Y MEDIO LATERAL OBLÍCUAS
No se observan alteraciones cutáneas ni del pezón.
Las mamas se presentan heterogéneamente densas que podrían ocultar algunos nódulos pequeños (ACR tipo c).
En la unión de cuadrantes superiores, plano medio de la mama derecha, se visualiza un área de asimetría focal, la cual podría corresponder a una superposición estromal, ya delimitada en mamografías anteriores.
En la incidencia CC, región externa, plano medio de la mama izquierda, impresiona un área de asimetría, de aspecto nodular, no descrita en mamografías anteriores.
No se visualizan calcificaciones sospechosas de malignidad.
Imagen nodular con carácter ganglionar, en la región pectoaxilar derecha.
CONCLUSIÓN Y VALORACIÓN:
- Mamas con áreas densas.
- Asimetría focal en mama derecha, estable.
- Asimetría nodular en mama izquierda.
- BI-RADS ® 0 (según la ACR).
RECOMENDACIONES:
- Se sugiere correlación con ecografía mamaria para posterior recategorización